Edad: 84 años
Motivo: Control
Historia familiar: Hermana(s)
Terapia hormonal: No
FUM: hace 32 años
Hijos: 3
MAMOGRAFÍA DIGITALIZADA BILATERAL CRÁNEO-CAUDAL Y MEDIO LATERAL OBLÍCUAS
No se observan alteraciones cutáneas ni del pezón.
Las mamas están compuestas por sectores dispersos de densidad fibroglandular (ACR tipo b).
Se evidencian calcificaciones vasculares incipientes y redondeadas aisladas en ambas mamas, más numerosas del lado derecho.
Imagen nodular visualizado parcialmente, con carácter ganglionar, en la región pectoaxilar izquierda.
Sin cambios significativos con respecto a mamografía anterior.
CONCLUSIÓN:
- Calcificaciones con caracteres benignos en ambas mamas.
- BI-RADS ® 2 (según la ACR).
RECOMENDACIONES:
- Se sugiere control mamográfico anual.